Edad: 46 años
Motivo: Control
Antecedentes familiares: No
Terapia hormonal: No
FUM: este mes
Hijos: 2
MAMOGRAFÍA DIGITALIZADA BILATERAL CRÁNEO-CAUDAL Y MEDIO LATERAL OBLÍCUAS
No se observan alteraciones cutáneas ni del pezón.
Las mamas están compuestas por sectores dispersos de densidad fibroglandular (ACR tipo b).
No se observan calcificaciones sospechosas.
Se evidencian calcificaciones puntiformes aisladas en ambas mamas y una anular en la mama izquierda.
Imágenes nodulares con caracteres ganglionares en ambas regiones pectoaxilares.
CONCLUSIÓN:
- Calcificaciones con caracteres benignos en ambas mamas.
- BI-RADS ® 2 (según la ACR).
RECOMENDACIONES:
- Se sugiere control anual.